Edad: 41 años
Motivo del estudio: Control
Antecedentes familiares: No
Tratamiento hormonal: ACO
Última menstruación: este mes
Número de hijos: 1

MAMOGRAFÍA DIGITAL BILATERAL CRÁNEO-CAUDAL Y MEDIO LATERAL OBLÍCUAS
NO SE OBSERVAN ALTERACIONES CUTÁNEAS NI DEL MAMELÓN.-
LAS MAMAS SE PRESENTAN HETEROGÉNEAMENTE DENSAS QUE PODRÍA OCULTAR ALGUNOS NÓDULOS PEQUEÑOS (MAMAS TIPO C).-
NO SE OBSERVAN  CALCIFICACIONES SOSPECHOSAS.-
IMÁGENES NODULARES CON CARACTERES GANGLIONARES DE ASPECTO HABITUAL EN AMBAS REGIONES PECTOAXILARES.-
SIN CAMBIOS SIGNIFICATIVOS CON RESPECTO A MAMOGRAFÍA ANTERIOR REALIZADA EN FECHA 11-03-19 EN ESTE MISMO SERVICIO.-
CONCLUSIÓN:
- MAMAS CON ÁREAS DENSAS.-
- BI-RADS 1 (Según la ACR).-
RECOMENDACIONES:
- SE SUGIERE ECOGRAFÍA MAMARIA DEBIDO AL PATRÓN MAMOGRÁFICO.-